Edad: 38 años
Motivo: Primer control mamográfico
Antecedentes familiares: Madre
Terapia hormonal: No
FUM: el mes pasado
Hijos: 3
MAMOGRAFÍA DIGITALIZADA BILATERAL CRÁNEO-CAUDAL Y MEDIO LATERAL OBLÍCUAS
No se observan alteraciones cutáneas ni del pezón.
Las mamas se presentan heterogéneamente densas que podría ocultar algunos nódulos pequeños (mamas tipo c).
En la incidencia CC, región externa, plano medio de la mama derecha, impresiona un área de asimetría, de aspecto nodular, la cual requerirá de evaluación complementaria.
No se observan calcificaciones sospechosas.
Imágenes nodulares visualizados parcialmente, con caracteres ganglionares en ambas regiones pectoaxilares.
Ambas regiones pectoaxilares ligeramente prominentes, a expensas de tejido adiposo.
CONCLUSIÓN:
- Mamas con áreas densas.
- Área de asimetría en mama derecha.
- Bi-rads 0 (según la ACR). Requerirá de estudio complementario.
RECOMENDACIONES:
- Se sugiere ecografía mamaria para posterior recategorización.